EDAD: 42 años
INDICACIÓN: Primer control mamográfico
ANTECEDENTES FAMILIARES: No
TRATAMIENTO HORMONAL: No
ÚLTIMA MENSTRUACIÓN: hace 3 años
NÚMERO DE HIJOS: 2

MAMOGRAFÍA DIGITALIZADA BILATERAL CRÁNEO-CAUDAL Y MEDIO LATERAL OBLÍCUAS
NO SE OBSERVAN ALTERACIONES CUTÁNEAS NI DEL PEZÓN.
LAS MAMAS SE PRESENTAN HETEROGÉNEAMENTE DENSAS QUE PODRÍA OCULTAR ALGUNOS NÓDULOS PEQUEÑOS (MAMAS TIPO C).
NO SE OBSERVAN CALCIFICACIONES SOSPECHOSAS.
SE VISUALIZAN CALCIFICACIONES PUNTIFORMES AISLADAS EN AMBAS MAMAS.
EN LA REGIÓN PECTOAXILAR DERECHA, IMPRESIONA ESTROMA MAMARIO ESCASO COMPATIBLE CON MAMA SUPERNUMERARIA TIPO IV (CLASIFICACIÓN DE KAJAVA).
IMÁGENES NODULARES CON CARACTERES GANGLIONARES EN AMBAS REGIONES PECTOAXILARES.
CONCLUSIÓN:
- MAMAS CON ÁREAS DENSAS.
- CALCIFICACIONES CON CARACTERES BENIGNOS EN AMBAS MAMAS.
- IMAGEN SUGERENTE DE MAMA AXILAR DERECHA.
ECOGRAFÍA MAMARIA PREVIA INFORMA QUISTES SIMPLES EN LA MAMA IZQUIERDA.
- BI-RADS 2 (Según la ACR).
RECOMENDACIONES:
- SE SUGIERE CONTROL ANUAL.